Edad: 43 años
Motivo del estudio: Mamas con prótesis - Control
Historia familiar: No
Tratamiento hormonal: No
Última menstruación: el mes pasado
Hijos: 2

MAMOGRAFÍA DIGITALIZADA BILATERAL CRÁNEO-CAUDAL Y MEDIO LATERAL OBLÍCUAS Y TÉCNICA DE EKLUND EN INCIDENCIA CC
Mamas con prótesis de ubicación retroglandular.
Las mamas están compuestas por sectores dispersos de densidad fibroglandular (ACR tipo b).
En el CSE, plano posterior de la mama derecha, se visualiza una imagen nodular redondeada, isodensa, circunscrita, de 5 mm de diámetro, con caracteres de ganglio linfático intramamario.
Los implantes se presentan íntegros, sin deformaciones ni desplazamientos.
Se evidencian calcificaciones redondeadas aisladas en ambas mamas.
No se observan calcificaciones sospechosas de malignidad.
Imágenes nodulares con caracteres ganglionares, en la región pectoaxilar izquierda.
No se cuenta con estudios anteriores para informe comparativo.
CONCLUSIÓN Y VALORACIÓN:
-  Mamas con prótesis.
-  Imagen nodular con carácter de GLI en la mama derecha.
-  Calcificaciones con caracteres benignos en ambas mamas.
-  BI-RADS ® 2 (según la ACR).
RECOMENDACIONES:
- Se sugiere correlación con ecografía mamaria y control mamográfico anual.